Edad: 50 años
Motivo del estudio: Control
Antecedentes familiares: Hermana(s)
Tratamiento hormonal: No
Última menstruación: hace 4 meses
Número de hijos: 2
MAMOGRAFÍA DIGITAL BILATERAL CRÁNEO-CAUDAL Y MEDIO LATERAL OBLÍCUAS
NO SE OBSERVAN ALTERACIONES CUTÁNEAS NI DEL MAMELÓN.
LAS MAMAS ESTÁN COMPUESTAS POR SECTORES DISPERSOS DE DENSIDAD FIBROGLANDULAR (MAMAS TIPO B).
NO SE OBSERVAN CALCIFICACIONES SOSPECHOSAS.
LAS REGIONES PECTOAXILARES ABARCADAS SE PRESENTAN LIBRES.
EN ESTUDIO ACTUAL SE EVIDENCIA UNA LIGERA DISMINUCIÓN DE LA DENSIDAD MAMARIA, EN COMPARACIÓN CON MAMOGRAFÍA ANTERIOR REALIZADA EL 17-10-20 EN ESTE MISMO SERVICIO.
CONCLUSIÓN:
- MAMOGRAFÍA DENTRO DE LOS PARÁMETROS NORMALES PARA LA EDAD DE LA PACIENTE.
- BI-RADS 1 (Según la ACR).
RECOMENDACIONES:
- SE SUGIERE CORRELACIÓN CON ECOGRAFÍA MAMARIA Y CONTROL MAMOGRÁFICO ANUAL.